Edad: 58 años
Motivo: Control
Historia familiar: No
Tratamiento hormonal: No
Última menstruación: hace 10 años
Número de hijos: 2
MAMOGRAFÍA DIGITALIZADA BILATERAL CRÁNEO-CAUDAL Y MEDIO LATERAL OBLÍCUAS
No se observan alteraciones cutáneas ni del pezón.
Las mamas están compuestas por sectores dispersos de densidad fibroglandular (ACR tipo b).
En la región retroareolar de la mama derecha, impresiona un área de asimetría focal, ya delimitada en mamografía anterior, y la cual podría corresponder a una superposición estromal
Se evidencian calcificaciones vasculares incipientes en ambas mamas.
No se visualizan calcificaciones sospechosas de malignidad.
Imagen nodular visualizado parcialmente, con carácter ganglionar, en la región pectoaxilar izquierda.
Última ecografía mamaria con la que contamos informa mamas ecográficamente normales.
CONCLUSIÓN:
- Área de asimetría focal en mama derecha, sin traducción ecográfica.
- Calcificaciones con caracteres benignos en ambas mamas.
- BI-RADS ® 2 (según la ACR).
RECOMENDACIONES:
- Se sugiere control anual.